EDAD: 61 años
INDICACIÓN: Control
ANTECEDENTES FAMILIARES: No
TERAPIA HORMONAL: T4
ÚLTIMA MENSTRUACIÓN: hace 13 años
HIJOS: 3
MAMOGRAFÍA DIGITALIZADA BILATERAL CRÁNEO-CAUDAL Y MEDIO LATERAL OBLÍCUAS
No se observan alteraciones cutáneas ni del pezón.
Las mamas se presentan heterogéneamente densas que podría ocultar algunos nódulos pequeños (ACR tipo c).
En ambas mamas impresionan algunas áreas de asimetrías, de aspecto nodular, no descritas en mamografía anterior, y las cuales requerirán de evaluación ecográfica complementaria.
Se evidencian calcificaciones vasculares incipientes y puntiformes aisladas en ambas mamas.
No se visualizan calcificaciones sospechosas de malignidad.
Imagen nodular visualizado parcialmente, con carácter ganglionar, en la región pectoaxilar derecha.
CONCLUSIÓN Y VALORACIÓN:
- Mamas con áreas densas.
- Asimetrías nodulares bilaterales.
- Calcificaciones con caracteres benignos en ambas mamas.
- BI-RADS ® 0 (según la ACR).
RECOMENDACIONES:
- Se sugiere correlación con ecografía mamaria para posterior recategorización.